Edad: 73 años
Indicación: Control
Antecedentes familiares: Tía(s)
Tratamiento hormonal: No
FUM: hace 22 años
Número de hijos: 2

MAMOGRAFÍA DIGITAL BILATERAL CRÁNEO-CAUDAL Y MEDIO LATERAL OBLÍCUAS
NO SE OBSERVAN ALTERACIONES CUTÁNEAS NI DEL MAMELÓN.
LAS MAMAS ESTÁN COMPUESTAS POR SECTORES DISPERSOS DE DENSIDAD FIBROGLANDULAR (TIPO B).
EN EL CII, PLANO POSTERIOR DE LA MAMA IZQUIERDA, MEJOR DELIMITADA EN LA INCIDENCIA CC, SE VISUALIZA UNA IMAGEN NODULAR OVALADA, ISODENSA, CIRCUNSCRIPTA, DE 6 MM DE DIÁMETRO MAYOR, LA CUAL NO PRESENTA CAMBIOS SIGNIFICATIVOS EN RELACIÓN A MAMOGRAFÍAS ANTERIORES DEL 2018 Y 2020.
NO SE OBSERVAN CALCIFICACIONES SOSPECHOSAS.
SE EVIDENCIAN CALCIFICACIONES VASCULARES INCIPIENTES, REDONDEADAS Y PUNTIFORMES AISLADAS EN AMBAS MAMAS.
IMÁGENES NODULARES CON CARACTERES GAGNLIONARES EN AMBAS REGIONES PECTOAXILARES.
CONCLUSIÓN:
- CALCIFICACIONES CON CARACTERES BENIGNOS EN AMBAS MAMAS.
- IMAGEN NODULAR EN MAMA IZQUIERDA, LA CUAL SEGÚN ECOGRAFÍA MAMARIA REALIZADA EL 18-12-18 CORRESPONDERÍA A FORMACIÓN QUÍSTICA SIMPLE.
- BI-RADS 2 (Según la ACR).
RECOMENDACIONES:
- SE SUGIERE CORRELACIÓN CON ECOGRAFÍA MAMARIA ACTUALIZADA Y CONTROL MAMOGRÁFICO ANUAL.